Edad: 45 años
Motivo: Primer control mamográfico
Historia familiar: No
Tratamiento hormonal: No
Última menstruación: el mes pasado
Número de hijos: 1

MAMOGRAFÍA DIGITALIZADA BILATERAL CRÁNEO-CAUDAL Y MEDIO LATERAL OBLÍCUAS
No se observan alteraciones cutáneas ni del pezón.
Las mamas están compuestas por tejido adiposo casi en su totalidad (ACR tipo a).
No se visualizan calcificaciones sospechosas de malignidad.
Se evidencia una calcificación anular en la mama derecha.
Imágenes nodulares con caracteres ganglionares en ambas regiones pectoaxilares.
No se cuenta con estudios previos para informe comparativo.
CONCLUSIÓN Y VALORACIÓN:
- Calcificación con carácter benigno en la mama derecha.
- BI-RADS ® 2 (según la ACR).
RECOMENDACIONES:
- Se sugiere control anual.